EDAD: 68 años
INDICACIÓN: Control
HISTORIA FAMILIAR: No
TRATAMIENTO HORMONAL: No
ÚLTIMA MENSTRUACIÓN: hace 21 años
HIJOS: 3

MAMOGRAFÍA DIGITALIZADA BILATERAL CRÁNEO-CAUDAL Y MEDIO LATERAL OBLÍCUAS
No se observan alteraciones cutáneas ni del pezón.
Las mamas están compuestas por tejido adiposo casi en su totalidad (ACR tipo a).
No se logra apreciar nódulos, asimetrías ni distorsión de la arquitectura parenquimatosa.
Se evidencian calcificaciones vasculares incipientes y anulares difusas en ambas mamas, más numerosas del lado izquierdo.
No se visualizan calcificaciones sospechosas de malignidad.
Imágenes nodulares con caracteres ganglionares en ambas regiones pectoaxilares.
Regiones pectoaxilares prominentes, a expensas de tejido adiposo.
No se cuenta con estudios previos para informe comparativo.
CONCLUSIÓN Y VALORACIÓN:
- Calcificaciones con caracteres benignos en ambas mamas.
- BI-RADS ® 2 (según la ACR).
RECOMENDACIONES:
- Se sugiere control mamográfico anual.